Edad: 43 años
Motivo: Control
Antecedentes familiares: Abuela(s)
Tratamiento hormonal: No
Última menstruación: este mes
Número de hijos: 1
MAMOGRAFÍA DIGITAL BILATERAL CRÁNEO-CAUDAL Y MEDIO LATERAL OBLÍCUAS
NO SE OBSERVAN ALTERACIONES CUTÁNEAS NI DEL MAMELÓN.
LAS MAMAS ESTÁN COMPUESTAS POR SECTORES DISPERSOS DE DENSIDAD FIBROGLANDULAR (TIPO B).
NO SE OBSERVAN CALCIFICACIONES SOSPECHOSAS.
SE VISUALIZAN CALCIFICACIONES VASCULARES INCIPIENTES Y PUNTIFORMES AISLADAS EN AMBAS MAMAS.
IMÁGENES NODULARES CON CARACTERES GANGLIONARES EN AMBAS REGIONES PECTOAXILARES, LAS DEL LADO DERECHO PARCIALMENTE VISUALIZADAS.
SIN CAMBIOS SIGNIFICATIVOS CON RESPECTO A MAMOGRAFÍAS ANTERIORES REALIZADAS EN EL 2018 Y 2019.
CONCLUSIÓN:
- CALCIFICACIONES CON CARACTERES BENIGNOS EN AMBAS MAMAS.
- BI-RADS 2 (Según la ACR).
RECOMENDACIONES:
- SE SUGIERE CONTROLES HABITUALES.